Edad: 55 años
Indicación: Control
Antecedentes familiares: No
Terapia hormonal: No
Última menstruación: hace 5 años
Hijos: 0

MAMOGRAFÍA DIGITALIZADA BILATERAL CRÁNEO-CAUDAL Y MEDIO LATERAL OBLÍCUAS
No se observan alteraciones cutáneas ni del pezón.
Las mamas se presentan heterogéneamente densas que podrían ocultar algunos nódulos pequeños (ACR tipo c).
En ambas mamas impresionan algunas opacidades nodulares ovaladas, isodensas y de márgenes oscurecidos, que miden entre 4 y 6 mm de diámetro mayor, una de ellas, ubicada en la unión de cuadrantes superiores, plano medio de la mama izquierda, se encuentra asociada a calcificación grosera, en “palomita de maíz”, compatible con fibroadenoma involutivo, las mismas ya delimitadas en mamografía anterior.
No se visualizan calcificaciones sospechosas de malignidad.
Se evidencian calcificaciones puntiformes aisladas en ambas mamas.
Imágenes nodulares con caracteres ganglionares en ambas regiones pectoaxilares.
CONCLUSIÓN Y VALORACIÓN:
- Mamas con áreas densas.
- Opacidades nodulares de naturaleza a determinar en ambas mamas.
- Imagen compatible con fibroadenoma calcificado en mama izquierda.
- Calcificaciones con caracteres benignos en ambas mamas.
- BI-RADS ® 0 (según la ACR).
RECOMENDACIONES:
- Se sugiere correlación con ecografía mamaria para posterior recategorización.